EDAD: 65 años
MOTIVO DEL ESTUDIO: Control
ANTECEDENTES FAMILIARES: No
TERAPIA HORMONAL: No
FUM: hace 15 años
NÚMERO DE HIJOS: 2
MAMOGRAFÍA DIGITAL BILATERAL CRÁNEO-CAUDAL Y MEDIO LATERAL OBLÍCUAS
No se observan alteraciones cutáneas ni del pezón.
Las mamas están compuestas por sectores dispersos de densidad fibroglandular (tipo b).
En ambas mamas impresionan algunas opacidades nodulares ovaladas, isodensas y de márgenes oscurecidos, que miden entre 5 y 8 mm de diámetro mayor, sin cambios con respecto a estudio anterior.
No se observan calcificaciones sospechosas.
Se visualizan calcificaciones vasculares incipientes y redondeadas aisladas en ambas mamas y una anular en la mama izquierda.
Imágenes nodulares con caracteres ganglionares en ambas regiones pectoaxilares.
Ecografía mamaria realizada previa informa estudio dentro de los parámetros normales.
CONCLUSIÓN:
- Opacidades nodulares en ambas mamas, sin traducción ecográfica.
- Calcificaciones con caracteres benignos en ambas mamas.
- Bi-rads 2 (según la ACR).
RECOMENDACIONES:
- Se sugiere control anual.